Edad: 43 años
Indicación: Control
Historia familiar: Prima(s)
Tratamiento hormonal: No
Última menstruación: hace 10 meses
Número de hijos: 2
MAMOGRAFÍA DIGITALIZADA BILATERAL CRÁNEO-CAUDAL Y MEDIO LATERAL OBLÍCUAS
No se observan alteraciones cutáneas ni del pezón.
Las mamas se presentan heterogéneamente densas que podría ocultar algunos nódulos pequeños (ACR tipo c).
En ambas mamas impresionan algunas opacidades nodulares ovaladas, isodensas y de márgenes oscurecidos, que miden entre 3 y 6 mm de diámetro mayor, ya delimitadas en mamografía anterior.
No se visualizan calcificaciones sospechosas de malignidad.
Se evidencian calcificaciones puntiformes aisladas en ambas mamas.
Imágenes nodulares con caracteres ganglionares en la región pectoaxilar izquierda.
CONCLUSIÓN Y VALORACIÓN:
- Mamas con áreas densas.
- Opacidades nodulares en ambas mamas, las cuales, según ecografía mamaria previa, corresponderían a quistes simples.
- Calcificaciones con caracteres benignos en ambas mamas.
- BI-RADS ® 2 (según la ACR).
RECOMENDACIONES:
- Se sugiere correlación con ecografía mamaria actualizada y control mamográfico anual.